EDAD: 68 años
INDICACIÓN: Control
ANTECEDENTES FAMILIARES: Hermana(s)
TRATAMIENTO HORMONAL: No
FUM: hace 23 años
HIJOS: 3
MAMOGRAFÍA DIGITALIZADA BILATERAL CRÁNEO-CAUDAL Y MEDIO LATERAL OBLÍCUAS
No se observan alteraciones cutáneas ni del pezón.
Las mamas están compuestas por sectores dispersos de densidad fibroglandular (ACR tipo b).
En la región retroareolar de la mama izquierda, llama la atención una opacidad nodular ovalada, isodensa, circunscrita, de 6 mm de diámetro mayor.
Se evidencian calcificaciones vasculares en ambas mamas.
No se visualizan calcificaciones sospechosas de malignidad.
Imágenes nodulares con caracteres ganglionares, en ambas regiones pectoaxilares.
No se cuenta con estudios previos para informe comparativo.
IMPRESIÓN DIAGNÓSTICA Y VALORACIÓN:
- Opacidad nodular retroareolar izquierda, de etiología a determinar.
- Calcificaciones con caracteres benignos en ambas mamas.
- BI-RADS ® 0 (según la ACR). Requerirá de estudio complementario.
RECOMENDACIONES:
- Se sugiere correlación con ecografía mamaria para posterior recategorización.